EDAD: 72 años
INDICACIÓN: Control
HISTORIA FAMILIAR: No
TRATAMIENTO HORMONAL: No
FUM: hace 19 años
HIJOS: 2
MAMOGRAFÍA DIGITAL BILATERAL CRÁNEO-CAUDAL Y MEDIO LATERAL OBLÍCUAS
NO SE OBSERVAN ALTERACIONES CUTÁNEAS NI DEL MAMELÓN.
LAS MAMAS ESTÁN COMPUESTAS POR SECTORES DISPERSOS DE DENSIDAD FIBROGLANDULAR, OBSERVÁNDOSE MAYOR CONFLUENCIA ESTROMAL EN AMBAS REGIONES RETROAREOLARES (TIPO B).
NO SE OBSERVAN CALCIFICACIONES SOSPECHOSAS.
SE VISUALIZAN CALCIFICACIONES VASCULARES INCIPIENTES, ANULARES Y PUNTIFORMES AISLADAS EN AMBAS MAMAS.
IMÁGENES NODULARES VISUALIZADOS PARCIALMENTE, CON CARACTERES GANGLIONARES, EN LA REGIÓN PECTOAXILAR IZQUIERDA.
SIN CAMBIOS SIGNIFICATIVOS CON RESPECTO A MAMOGRAFÍA ANTERIOR DE FECHA 17-11-18.
CONCLUSIÓN:
- CALCIFICACIONES CON CARACTERES BENIGNOS EN AMBAS MAMAS.
- BI-RADS 2 (Según la ACR).
RECOMENDACIONES:
- SE SUGIERE CORRELACIÓN CON ECOGRAFÍA MAMARIA Y CONTROL MAMOGRÁFICO ANUAL.